Edad: 51 años
Motivo: Control
Historia familiar: No
Tratamiento hormonal: No
Última menstruación: hace 6 años
Hijos: 1

MAMOGRAFÍA DIGITALIZADA BILATERAL CRÁNEO-CAUDAL Y MEDIO LATERAL OBLÍCUAS
No se observan alteraciones cutáneas ni del pezón.
Las mamas están compuestas por sectores dispersos de densidad fibroglandular, observándose mayor confluencia estromal en ambas regiones retroareolares (ACR tipo b).
En el CSE, plano posterior de la mama derecha, impresiona un área de asimetría focal, sin cambios con respecto a mamografías anteriores.
No se visualizan calcificaciones sospechosas de malignidad.
Se evidencian calcificaciones puntiformes aisladas en ambas mamas.
Imágenes nodulares con caracteres ganglionares en la región pectoaxilar izquierda.
CONCLUSIÓN Y VALORACIÓN:
- Área de asimetría focal en mama derecha, sin cambios.
- Calcificaciones con caracteres benignos en ambas mamas.
- BI-RADS ® 2 (según la ACR).
RECOMENDACIONES:
- Se sugiere control anual.